Edad: 44 años
Motivo del estudio: Control
Historia familiar: No
Tratamiento hormonal: No
FUM: hace más de 1 año
Número de hijos: 1
MAMOGRAFÍA DIGITALIZADA BILATERAL CRÁNEO-CAUDAL Y MEDIO LATERAL OBLÍCUAS
No se observan alteraciones cutáneas ni del pezón.
Las mamas se presentan heterogéneamente densas que podría ocultar algunos nódulos pequeños (ACR tipo c).
En ambas mamas impresionan algunas opacidades nodulares ovaladas, isodensas y de márgenes oscurecidos, que miden entre 4 y 10 mm de diámetro mayor, ya descritas en mamografías anteriores.
Se evidencian calcificaciones puntiformes aisladas en ambas mamas.
No se visualizan calcificaciones sospechosas de malignidad.
Las regiones pectoaxilares abarcadas se presentan libres.
CONCLUSIÓN Y VALORACIÓN:
- Mamas con áreas densas.
- Opacidades nodulares bilaterales, las cuales, según ecografía mamaria con la que contamos, correspondería, una de ellas, ubicada en la mama izquierda, a formación quística, las demás no presentan traducción ecográfica.
- Calcificaciones con caracteres benignos en ambas mamas.
- En confrontación mamográfica y ecográfica, corresponde a BI-RADS ® 2 (según la ACR).
RECOMENDACIONES:
- Se sugiere control anual.